Edad: 53 años
Indicación: Control
Historia familiar: No
Terapia hormonal: No
Última menstruación: hace 3 años
Hijos: 2

MAMOGRAFÍA DIGITALIZADA BILATERAL CRÁNEO-CAUDAL Y MEDIO LATERAL OBLÍCUAS
NO SE OBSERVAN ALTERACIONES CUTÁNEAS NI DEL PEZÓN.
LAS MAMAS ESTÁN COMPUESTAS POR SECTORES DISPERSOS DE DENSIDAD FIBROGLANDULAR (MAMAS TIPO B).
EN EL CII, PLANO MEDIO DE LA MAMA DERECHA, SE VISUALIZA UNA IMAGEN NODULAR REDONDEADA, ISODENSA, CIRCUNSCRITA, DE 5 MM DE DIÁMETRO, CON CARACTERES DE GANGLIO LINFÁTICO INTRAMAMARIO.
NO SE OBSERVAN CALCIFICACIONES SOSPECHOSAS.
SE EVIDENCIAN CALCIFICACIONES PUNTIFORMES AISLADAS EN AMBAS MAMAS.
IMÁGENES NODULARES CON CARACTERES GANGLIONARES EN AMBAS REGIONES PECTOAXILARES.
OBS: EN LA INCIDENCIAS DEL LADO IZQUIERDO SE EVIDENCIAN MÚLTIPLES IMÁGENES DENSAS LINEALES Y PUNTIFORMES, QUE CORRESPONDERÍAN A DEFECTOS ARTEFACTUALES.
CONCLUSIÓN:
- IMAGEN NODULAR CON CARÁCTER DE GLI EN LA MAMA DERECHA.
- CALCIFICACIONES CON CARACTERES BENIGNOS EN AMBAS MAMAS.
- BI-RADS 2 (Según la ACR).
RECOMENDACIONES:
- SE SUGIERE CORRELACIÓN CON ECOGRAFÍA MAMARIA Y CONTROL MAMOGRÁFICO ANUAL.